Edad: 46 años
Indicación: Control
Antecedentes familiares: No
Tratamiento hormonal: No
FUM: hace 5 años
Hijos: 3
MAMOGRAFÍA DIGITALIZADA BILATERAL CRÁNEO-CAUDAL Y MEDIO LATERAL OBLÍCUAS
Las mamas están compuestas por sectores dispersos de densidad fibroglandular (ACR tipo b).
En la mama derecha, se aprecian dos imágenes nodulares ovaladas, isodensas, circunscritas, una en la unión de cuadrantes externos, plano medio, de 9 mm y la otra, en el CSE, plano posterior, de 10 mm de diámetro mayor. Otra imagen de similares características, se visualiza en el CII, plano anterior de la mama izquierda, y mide 8 mm de diámetro mayor, en coincidencia dos de ellas, con zonas de nevus cutáneos, observados a la ectoscopía.
Se evidencian calcificaciones puntiformes aisladas en ambas mamas.
No se visualizan calcificaciones sospechosas de malignidad.
Imágenes nodulares con caracteres ganglionares en ambas regiones pectoaxilares.
No se cuenta con estudios anteriores para informe comparativo.
CONCLUSIÓN Y VALORACIÓN:
- Imágenes nodulares de naturaleza a determinar en ambas mamas.
- Calcificaciones con caracteres benignos en ambas mamas.
- BI-RADS ® 0 (según la ACR). Requerirá de estudio complementario.
RECOMENDACIONES:
- Se sugiere correlación con ecografía mamaria para posterior recategorización.